Edad: 41 años
Motivo: Primer control
Historia familiar: No
Tratamiento hormonal: No
Última menstruación: este mes
Número de hijos: 4

MAMOGRAFÍA DIGITAL BILATERAL CRÁNEO-CAUDAL Y MEDIO LATERAL OBLÍCUAS
NO SE OBSERVAN ALTERACIONES CUTÁNEAS NI DEL MAMELÓN.-
LAS MAMAS ESTÁN COMPUESTAS POR SECTORES DISPERSOS DE DENSIDAD FIBROGLANDULAR (MAMAS TIPO B).
NO SE OBSERVAN CALCIFICACIONES SOSPECHOSAS.-
IMAGEN NODULAR CON CARÁCTER GANGLIONAR EN LA REGIÓN PECTOAXILAR IZQUIERDA.-
CONCLUSIÓN:
- MAMOGRAFÍA DENTRO DE LOS PARÁMETROS NORMALES PARA LA EDAD DE LA PACIENTE.-
- BI-RADS 1 (Según la ACR).
RECOMENDACIONES:
- SE SUGIERE CORRELACIÓN CON ECOGRAFÍA MAMARIA Y CONTROLES SEGÚN CRITERIO DEL MÉDICO TRATANTE.-